Edad: 66 años
Indicación: Control
Historia familiar: No
Terapia hormonal: No
Última menstruación: hace 36 años
Número de hijos: 3

MAMOGRAFÍA DIGITAL BILATERAL CRÁNEO-CAUDAL Y MEDIO LATERAL OBLÍCUAS
NO SE OBSERVAN ALTERACIONES CUTÁNEAS NI DEL MAMELÓN.
LAS MAMAS ESTÁN COMPUESTAS POR SECTORES DISPERSOS DE DENSIDAD FIBROGLANDULAR (TIPO B).
EN LA REGIÓN RETROAREOLAR DE LA MAMA DERECHA, A 6 MM DEL PEZÓN, SE VISUALIZA UNA IMAGEN NODULAR OVALADA, HIPERDENSA, CIRCUNSCRITA, DE 18 MM DE DIÁMETRO MAYOR, LA CUAL REQUERIRÁ DE EVALUACIÓN ECOGRÁFICA.
EN AMBAS MAMAS IMPRESIONAN ALGUNAS OPACIDADES NODULARES OVALADAS, ISODENSAS Y DE MÁRGENES OSCURECIDOS, QUE MIDEN ENTRE 3 Y 6 MM DE DIÁMETRO MAYOR.
NO SE OBSERVAN CALCIFICACIONES SOSPECHOSAS.
SE EVIDENCIAN CALCIFICACIONES VASCULARES INCIPIENTES Y PUNTIFORMES AISLADAS EN AMBAS MAMAS.
IMÁGENES NODULARES CON CARACTERES GANGLIONARES EN AMBAS REGIONES PECTOAXILARES.
AMBAS REGIONES PECTOAXILARES PROMINENTES, A EXPENSAS DE TEJIDO ADIPOSO.
CONCLUSIÓN:
- IMAGEN NODULAR DE NATURALEZA A DETERMINAR EN MAMA DERECHA.
- OPACIDADES NODULARES DE NATURALEZA A DETERMINAR EN AMBAS MAMAS.
- CALCIFICACIONES CON CARACTERES BENIGNOS EN AMBAS MAMAS.
- BI-RADS 0 (Según la ACR).
RECOMENDACIONES:
- SE SUGIERE ECOGRAFÍA MAMARIA PARA POSTERIOR RECATEGORIZACIÓN.